EDAD: 52 años
MOTIVO: Primer control mamográfico
HISTORIA FAMILIAR: No
TRATAMIENTO HORMONAL: No
FUM: hace 8 meses
HIJOS: 2
MAMOGRAFÍA DIGITALIZADA BILATERAL CRÁNEO-CAUDAL Y MEDIO LATERAL OBLÍCUAS
No se observan alteraciones cutáneas ni del pezón.
Las mamas están compuestas por sectores dispersos de densidad fibroglandular (tipo b).
En ambas mamas se visualizan varias imágenes nodulares ovaladas, isodensas, algunas circunscritas y otras de márgenes oscurecidos, que miden entre 4 y 7 mm de diámetro mayor.
Se observan calcificaciones puntiformes difusas en ambas mamas y algunas con tendencia a la agrupación, llamando la atención las ubicadas en el CSE, plano medio de la mama izquierda, las cuales requerirán de incidencias complementarias magnificadas.
Imágenes nodulares con caracteres ganglionares en ambas regiones pectoaxilares.
CONCLUSIÓN:
- Imágenes nodulares de naturaleza a determinar en ambas mamas.
- Calcificaciones difusas en ambas mamas.
- Calcificaciones con tendencia a la agrupación en la mama izquierda.
- Bi-rads 0 (según la ACR). Requerirá de estudios complementarios.
RECOMENDACIONES:
- Se sugiere ecografía mamaria e incidencias con magnificación de la mama izquierda para mejor caracterización de las calcificaciones y posterior recategorización.